EDAD: 61 años
MOTIVO: Control
ANTECEDENTES FAMILIARES: No
TRATAMIENTO HORMONAL: No
FUM: hace 29 años
NÚMERO DE HIJOS: 4
MAMOGRAFÍA DIGITAL BILATERAL CRÁNEO-CAUDAL Y MEDIO LATERAL OBLÍCUAS
NO SE OBSERVAN ALTERACIONES CUTÁNEAS NI DEL MAMELÓN.
LAS MAMAS ESTÁN COMPUESTAS POR TEJIDO ADIPOSO CASI EN SU TOTALIDAD (TIPO A).
NO SE OBSERVAN CALCIFICACIONES SOSPECHOSAS.
SE EVIDENCIAN CALCIFICACIONES PUNTIFORMES AISLADAS EN AMBAS MAMAS.
IMÁGENES NODULARES CON CARACTERES GANGLIONARES, EN LA REGIÓN PECTOAXILAR DERECHA.
EN LA MAMA IZQUIERDAN SE VISUALIZAN ALGUNAS IMÁGENES DENSAS, LINEALES, CON CARACTERES DE CUERPO EXTRAÑO (PACIENTE REFIERE ANTECEDENTE DE ACUPUNTURA).
EN ESTUDIO ACTUAL SE OBSERVA UNA LIGERA DISMINUCIÓN DE LA DENSIDAD MAMARIA EN COMPARACIÓN CON MAMOGRAFÍA ANTERIOR REALIZADA EL 20-03-22.
CONCLUSIÓN:
- CALCIFICACIONES CON CARACTERES BENIGNOS EN AMBAS MAMAS.
- BI-RADS 2 (Según la ACR).
RECOMENDACIONES:
- SE SUGIERE CONTROL MAMOGRÁFICO ANUAL.